Edad: 48 años
Motivo: Control
Historia familiar: Tía(s)
Terapia hormonal: No
Última menstruación: el mes pasado
Número de hijos: 4
MAMOGRAFÍA DIGITALIZADA BILATERAL CRÁNEO-CAUDAL Y MEDIO LATERAL OBLÍCUAS
No se observan alteraciones cutáneas ni del pezón.
Las mamas están compuestas por sectores dispersos de densidad fibroglandular (mamas tipo b).
En la unión de cuadrantes externos, plano medio de la mama izquierda, impresiona una opacidad nodular ovalada, isodensa y de márgenes oscurecidos, de 9 mm de diámetro mayor, ya visualizada en mamografías anteriores.
No se observan calcificaciones sospechosas.
Se evidencian calcificaciones vasculares incipientes en ambas mamas.
Imágenes nodulares con caracteres ganglionares en ambas regiones pectoaxilares.
CONCLUSIÓN:
- Opacidad nodular de naturaleza a determinar en la mama izquierda.
- Calcificaciones con caracteres benignos en ambas mamas.
- BI-RADS ® 0 (según la ACR). Requerirá de estudio complementario.
RECOMENDACIONES:
- Se sugiere ecografía mamaria para posterior recategorización.